Edad: 51 años
Motivo del estudio: Control
Antecedentes familiares: No
Terapia hormonal: No
FUM: hace 2 años
Hijos: 1
MAMOGRAFÍA DIGITALIZADA BILATERAL CRÁNEO-CAUDAL Y MEDIO LATERAL OBLÍCUAS
No se observan alteraciones cutáneas ni del pezón.
Las mamas se presentan heterogéneamente densas que podría ocultar algunos nódulos pequeños (ACR tipo c).
No se visualizan calcificaciones sospechosas de malignidad.
Imágenes nodulares visualizados parcialmente, con caracteres ganglionares, en ambas regiones pectoaxilares.
Ecografía mamaria anterior informa mamas ecográficamente normales.
CONCLUSIÓN Y VALORACIÓN:
- Mamas con áreas densas.
- BI-RADS ® 1 (según la ACR).
RECOMENDACIONES:
- Se sugiere control anual.